Edad: 48 años
Motivo: Control
Historia familiar: Tía(s)
Terapia hormonal: No
FUM: hace 5 meses
Hijos: 0
MAMOGRAFÍA DIGITAL BILATERAL CRÁNEO-CAUDAL Y MEDIO LATERAL OBLÍCUAS
NO SE OBSERVAN ALTERACIONES CUTÁNEAS NI DEL MAMELÓN.
LAS MAMAS SE PRESENTAN HETEROGÉNEAMENTE DENSAS QUE PODRÍA OCULTAR ALGUNOS NÓDULOS PEQUEÑOS (MAMAS TIPO C).
NO SE OBSERVAN CALCIFICACIONES SOSPECHOSAS.
SE VISUALIZAN CALCIFICACIONES PUNTIFORMES AISLADAS EN AMBAS MAMAS.
LAS REGIONES PECTOAXILARES FUERON ESCASAMENTE ABARCADAS.
SIN CAMBIOS SIGNIFICATIVOS CON RESPECTO A MAMOGRAFÍA ANTERIOR REALIZADA EN FECHA 13-10-20 EN ESTE MISMO SERVICIO.
CONCLUSIÓN:
- MAMAS CON ÁREAS DENSAS.
- CALCIFICACIONES CON CARACTERES BENIGNOS EN AMBAS MAMAS.
- BI-RADS 2 (Según la ACR).
RECOMENDACIONES:
- SE SUGIERE CORRELACIÓN CON ECOGRAFÍA MAMARIA DEBIDO AL PATRÓN MAMOGRÁFICO.